Edad: 62 años
Indicación: Control
Antecedentes familiares: Hermana(s)
Tratamiento hormonal: No
FUM: hace 20 años
Hijos: 4

MAMOGRAFÍA DIGITALIZADA BILATERAL CRÁNEO-CAUDAL Y MEDIO LATERAL OBLÍCUAS
No se observan alteraciones cutáneas ni del pezón.
Las mamas están compuestas por tejido adiposo casi en su totalidad (ACR tipo a).
En el CSE, plano posterior de la mama derecha, se visualiza una imagen nodular ovalada, isodensa, circunscripta, de 5 mm de diámetro mayor, con caracteres de ganglio linfático intramamario.
Se evidencian calcificaciones vasculares incipientes en ambas mamas y puntiformes aisladas en la mama izquierda.
No se observan calcificaciones sospechosas de malignidad.
Imágenes nodulares con caracteres ganglionares, en ambas regiones pectoaxilares.
Sin cambios significativos con respecto a mamografía anterior.
IMPRESIÓN DIAGNÓSTICA Y VALORACIÓN:
- Imagen nodular con carácter de GLI en la mama derecha.
- Calcificaciones con caracteres benignos en ambas mamas.
-  BI-RADS ® 2 (según la ACR).
RECOMENDACIONES:
- Se sugiere control mamográfico anual.